Edad: 46 años
Indicación: Control
Antecedentes familiares: No
Tratamiento hormonal: No
FUM: este mes
Número de hijos: 3
MAMOGRAFÍA DIGITAL BILATERAL CRÁNEO-CAUDAL Y MEDIO LATERAL OBLÍCUAS
NO SE OBSERVAN ALTERACIONES CUTÁNEAS NI DEL MAMELÓN.
LAS MAMAS SE PRESENTAN HETEROGÉNEAMENTE DENSAS, QUE PODRÍA OCULTAR ALGUNOS NÓDULOS PEQUEÑOS (MAMAS TIPO C).
NO SE OBSERVAN CALCIFICACIONES SOSPECHOSAS.
SE VISUALIZA UNA CALCIFICACIÓN REDONDEADA AISLADA EN LA MAMA IZQUIERDA.
IMÁGENES NODULARES CON CARACTERES GANGLIONARES EN AMBAS REGIONES PECTOAXILARES.
SIN CAMBIOS SIGNIFICATIVOS CON RESPECTO A MAMOGRAFÍA ANTERIOR REALIZADA EL 28-08-18 EN ESTE MISMO SERVICIO.
CONCLUSIÓN:
- MAMAS CON ÁREAS DENSAS.
- CALCIFICACIÓN CON CARÁCTER BENIGNO EN LA MAMA IZQUIERDA.
- BI-RADS 2 (Según la ACR).
RECOMENDACIONES:
- SE SUGIERE CORRELACIÓN CON ECOGRAFÍA MAMARIA DEBIDO AL PATRÓN MAMOGRÁFICO Y CONTROL MAMOGRÁFICO ANUAL.